Edad: 56 años
Motivo: Control
Antecedentes familiares: No
Tratamiento hormonal: Antic
FUM: el mes pasado
Hijos: 4
MAMOGRAFÍA DIGITALIZADA BILATERAL CRÁNEO-CAUDAL Y MEDIO LATERAL OBLÍCUAS
No se observan alteraciones cutáneas ni del pezón.
Las mamas se presentan heterogéneamente densas que podría ocultar algunos nódulos pequeños (ACR tipo c).
No se visualizan calcificaciones sospechosas de malignidad.
Se evidencian calcificaciones puntiformes aisladas en ambas mamas.
Imágenes nodulares con caracteres ganglionares en ambas regiones pectoaxilares.
Ecografía mamaria anterior informa mamas ecográficamente normales.
CONCLUSIÓN Y VALORACIÓN:
- Mamas con áreas densas.
- Calcificaciones con caracteres benignos en ambas mamas.
- BI-RADS ® 2 (según la ACR).
RECOMENDACIONES:
- Se sugiere correlación con ecografía mamaria actualizada debido al patrón mamográfico y control mamográfico anual.